Edad: 46 años
Motivo: Control
Antecedentes familiares: No
Terapia hormonal: No
Última menstruación: el mes pasado
Hijos: 4
MAMOGRAFÍA DIGITALIZADA BILATERAL CRÁNEO-CAUDAL Y MEDIO LATERAL OBLÍCUAS
No se observan alteraciones cutáneas ni del pezón.
Las mamas se presentan heterogéneamente densas que podría ocultar algunos nódulos pequeños (ACR tipo c).
En la unión de cuadrantes, plano medio de la mama derecha, impresiona una pequeña opacidad nodular ovalada, isodensa, circunscrita, de 5 mm de diámetro mayor, no delimitada en mamografía anterior.
Se evidencian calcificaciones puntiformes aisladas en ambas mamas y una calcificación anular en la mama derecha.
No se visualizan calcificaciones sospechosas de malignidad.
Imágenes nodulares con caracteres ganglionares, en ambas regiones pectoaxilares.
IMPRESIÓN DIAGNÓSTICA Y VALORACIÓN:
- Mamas con áreas densas.
- Opacidad nodular de naturaleza a determinar en la mama derecha.
- Calcificaciones con caracteres benignos en ambas mamas.
- BI-RADS ® 0 (según la ACR). Requerirá de estudio complementario.
RECOMENDACIONES:
- Se sugiere correlación con ecografía mamaria para posterior recategorización.